Edad: 37 años
Indicación: Pérdida de líquido blanquecino por ambos pezones – 1er. control mamográfico
Historia familiar: No
Tratamiento hormonal: No
FUM: el mes pasado
Número de hijos: 0
MAMOGRAFÍA DIGITAL BILATERAL CRÁNEO-CAUDAL Y MEDIO LATERAL OBLÍCUAS
NO SE OBSERVAN ALTERACIONES CUTÁNEAS NI DEL MAMELÓN.
LAS MAMAS SON MUY DENSAS, LO QUE DISMINUYE LA SENSIBILIDAD MAMOGRÁFICA (TIPO D).
NO SE OBSERVAN CALCIFICACIONES SOSPECHOSAS.
IMÁGENES NODULARES CON CARACTERES GANGLIONARES EN AMBAS REGIONES PECTOAXILARES, UNA DE ELLAS EN EL LADO IZQUIERDO, IMPRESIONA DE DENSIDAD AUMENTADA.
CONCLUSIÓN:
- MAMAS DENSAS.
ECOGRAFÍA MAMARIA REALIZADA EN FECHA 01-12-20 INFORMA PEQUEÑO NÓDULO IRREGULAR EN MAMA IZQUIERDA. BI-RADS 4 (Según la ACR).
RECOMENDACIONES:
- SE SUGIERE CARACTERIZACIÓN HISTOLÓGICA Y CONTROLES SEGÚN CRITERIO DEL MÉDICO TRATANTE.